Edad: 60 años
Motivo: Control
Historia familiar: No
Tratamiento hormonal: T4
FUM: hace 7 años
Hijos: 2

MAMOGRAFÍA DIGITALIZADA BILATERAL CRÁNEO-CAUDAL Y MEDIO LATERAL OBLÍCUAS
No se observan alteraciones cutáneas ni del pezón.
Las mamas están compuestas por sectores dispersos de densidad fibroglandular (ACR tipo b).
No se visualizan calcificaciones sospechosas de malignidad.
Se evidencia una calcificación redondeada aislada en la mama izquierda.
Imágenes nodulares con caracteres ganglionares en ambas regiones pectoaxilares.
Sin cambios significativos con respecto a mamografía anterior.
CONCLUSIÓN Y VALORACIÓN:
- Calcificación con carácter benigno en la mama izquierda.
- BI-RADS ® 2 (según la ACR).
RECOMENDACIONES:
- Se sugiere control mamográfico anual.